Edad: 52 años
Indicación: Primer control mamográfico
Antecedentes familiares: No
Terapia hormonal: No
Última menstruación: el mes pasado
Hijos: 2
MAMOGRAFÍA DIGITALIZADA BILATERAL CRÁNEO-CAUDAL Y MEDIO LATERAL OBLÍCUAS
No se observan alteraciones cutáneas ni del pezón.
Las mamas están compuestas por sectores dispersos de densidad fibroglandular (ACR tipo b).
Se evidencian calcificaciones puntiformes aisladas en ambas mamas.
No se visualizan calcificaciones sospechosas de malignidad.
Imágenes nodulares con caracteres ganglionares, en la región pectoaxilar derecha.
No se cuenta con estudios previos para informe comparativo.
CONCLUSIÓN Y VALORACIÓN:
- Calcificaciones con caracteres benignos en ambas mamas.
- BI-RADS ® 2 (según la ACR).
RECOMENDACIONES:
- Se sugiere control mamográfico anual.